EDAD: 48 años
INDICACIÓN: Control
ANTECEDENTES FAMILIARES: No
TRATAMIENTO HORMONAL: No
FUM: este mes
NÚMERO DE HIJOS: 1
MAMOGRAFÍA DIGITAL BILATERAL CRÁNEO-CAUDAL Y MEDIO LATERAL OBLÍCUAS
NO SE OBSERVAN ALTERACIONES CUTÁNEAS NI DEL MAMELÓN.-
LAS MAMAS SE PRESENTAN HETEROGÉNEAMENTE DENSAS EN AMBAS REGIONES RETROAREOLAR Y CUADRANTES SUPEROEXTERNOS, QUE PODRÍA OCULTAR ALGUNOS NÓDULOS PEQUEÑOS, EL RESTO DE LAS DOS MAMAS SE COMPONE PRINCIPALMENTE DE TEJIDO ADIPOSO (MAMAS TIPO C).-
EN EL CSE, PLANO MEDIO DE LA MAMA DERECHA, IMPRESIONA UNA IMAGEN NODULAR OVALADA, ISODENSA Y DE MÁRGENES OSCURECIDOS, DE 12 MM DE DIÁMETRO MAYOR, YA VISUALIZA EN MAMOGRAFÍA ANTERIOR DE FECHA 26-06-19.-
NO SE OBSERVAN  CALCIFICACIONES SOSPECHOSAS.-
IMÁGENES NODULARES CON CARACTERES GANGLIONARES EN AMBAS REGIONES PECTOAXILARES.-
CONCLUSIÓN:
- MAMAS CON ÁREAS DENSAS.-
- IMAGEN NODULAR EN MAMA DERECHA.-
ECOGRAFÍA MAMARIA DE FECHA 26-06-19 INFORMA QUISTES SIMPLES EN MAMA DERECHA.
BI-RADS 2 (Según la ACR).-
RECOMENDACIONES:
- SE SUGIERE CORRELACIÓN CON ECOGRAFÍA MAMARIA ACTUALIZADA Y CONTROLES SEGÚN CRITERIO DEL MÉDICO TRATANTE.-